Edad: 46 años
Motivo del estudio: Control
Antecedentes familiares: No
Terapia hormonal: No
Última menstruación: hace 4 años
Número de hijos: 3

MAMOGRAFÍA DIGITALIZADA BILATERAL CRÁNEO-CAUDAL Y MEDIO LATERAL OBLÍCUAS
No se observan alteraciones cutáneas.
Las mamas están compuestas por tejido adiposo casi en su totalidad (ACR tipo a).
No se observan calcificaciones sospechosas.
Imágenes nodulares con caracteres ganglionares en ambas regiones pectoaxilares.
Sin cambios significativos con respecto a mamografía anterior.
CONCLUSIÓN:
- Mamografía dentro de los parámetros normales para la edad de la paciente.
- BI-RADS ® 1 (según la ACR).
RECOMENDACIONES:
- Se sugiere control mamográfico anual.